Edad: 41 años
Indicación: Control
Historia familiar: No
Tratamiento hormonal: No
FUM: este mes
Número de hijos: 2
MAMOGRAFÍA DIGITALIZADA BILATERAL CRÁNEO-CAUDAL Y MEDIO LATERAL OBLÍCUAS
No se observan alteraciones cutáneas ni del pezón.
Las mamas se presentan heterogéneamente densas que podría ocultar algunos nódulos pequeños (ACR tipo c).
En la incidencia MLO, región superior, plano posterior de la mama izquierda, se visualiza un área de asimetría, de aspecto nodular, de 7 mm de diámetro, ya delimitada en mamografía anterior.
No se evidencian calcificaciones sospechosas.
Imágenes nodulares con caracteres ganglionares en ambas regiones pectoaxilares, el del lado derecho parcialmente visualizado.
CONCLUSIÓN:
- Mamas con áreas densas.
- Área de asimetría de aspecto nodular en la mama izquierda.
- BI-RADS ® 0 (según la ACR).
RECOMENDACIONES:
- Se sugiere ecografía mamaria para posterior recategorización.